EDAD: 56 años
INDICACIÓN: Control
ANTECEDENTES FAMILIARES: No
TRATAMIENTO HORMONAL: No
FUM: hace 14 años

MAMOGRAFÍA DIGITALIZADA BILATERAL CRÁNEO-CAUDAL Y MEDIO LATERAL OBLÍCUAS
No se observan alteraciones cutáneas ni del pezón.
Las mamas están compuestas por sectores dispersos de densidad fibroglandular (ACR tipo b).
En ambas mamas se observan algunas pequeñas opacidades nodulares ovaladas, isodensas y de márgenes oscurecidos, que miden entre 3 y 6 mm de diámetro mayor.
Se evidencian calcificaciones vasculares incipientes y puntiformes aisladas en ambas mamas.
No se visualizan calcificaciones sospechosas de malignidad.
Imágenes nodulares con caracteres ganglionares, en ambas regiones pectoaxilares.
No se cuenta con estudios anteriores para informe comparativo.
CONCLUSIÓN Y VALORACIÓN:
- Opacidades nodulares, de naturaleza a determinar, en ambas mamas.
- Calcificaciones con caracteres benignos en ambas mamas.
- BI-RADS ® 0 (según la ACR). Requerirá de estudio complementario.
RECOMENDACIONES:
- Se sugiere correlación con ecografía mamaria para posterior recategorización.